EDAD: 37 años
MOTIVO: Mastalgia derecha - Control
ANTECEDENTES FAMILIARES: No
TRATAMIENTO HORMONAL: No
FUM: el mes pasado
NÚMERO DE HIJOS: 3
MAMOGRAFÍA DIGITAL BILATERAL CRÁNEO-CAUDAL Y MEDIO LATERAL OBLÍCUAS
NO SE OBSERVAN ALTERACIONES CUTÁNEAS.-
LAS MAMAS SE PRESENTAN HETEROGÉNEAMENTE DENSAS QUE PODRÍA OCULTAR ALGUNOS NÓDULOS PEQUEÑOS (MAMAS TIPO C).-
EN EL CSI, PLANO POSTERIOR DE LA MAMA DERECHA, SE VISUALIZA UN ÁREA DE ASIMETRÍA FOCAL, SUGERENTE DE ESTUDIO COMPLEMENTARIO.-
NO SE OBSERVAN  CALCIFICACIONES SOSPECHOSAS.-
IMÁGENES NODULARES CON CARACTERES GANGLIONARES EN LA REGIÓN PECTOAXILAR DERECHA.-
CONCLUSIÓN:
- MAMAS CON ÁREAS DENSAS.-
- ÁREA DE DENSIDAD FOCAL ASIMÉTRICA EN MAMA DERECHA.-
- BI-RADS 0 (Según la ACR). Requerirá de estudios complementarios.-
RECOMENDACIONES:
- SE SUGIERE ECOGRAFÍA MAMARIA E INCIDENCIAS CON COMPRESIÓN FOCALIZADA PARA POSTERIOR RECATEGORIZACIÓN.-